EDAD: 44 años
MOTIVO DEL ESTUDIO: Control
HISTORIA FAMILIAR: No
TRATAMIENTO HORMONAL: No
ÚLTIMA MENSTRUACIÓN: este mes
HIJOS: 2
MAMOGRAFÍA DIGITAL BILATERAL CRÁNEO-CAUDAL Y MEDIO LATERAL OBLÍCUAS
NO SE OBSERVAN ALTERACIONES CUTÁNEAS NI DEL MAMELÓN.
LAS MAMAS SE PRESENTAN HETEROGÉNEAMENTE DENSAS QUE PODRÍA OCULTAR ALGUNOS NÓDULOS PEQUEÑOS (MAMAS TIPO C).
NO SE OBSERVAN CALCIFICACIONES SOSPECHOSAS.
IMÁGENES NODULARES CON CARACTERES GANGLIONARES EN AMBAS REGIONES PECTOAXILARES, ALGUNOS PARCIALMENTE VISUALIZADOS.
EN ESTUDIO ACTUAL NO DELIMITAMOS ÁREA DE ASIMETRÍA FOCAL EN MAMA DERECHA, DESCRITA EN MAMOGRAFÍA ANTERIOR REALIZADA EN FECHA 18-12-18.
CONCLUSIÓN:
- MAMAS CON ÁREAS DENSAS.
- BI-RADS 1 (Según la ACR).
RECOMENDACIONES:
- SE SUGIERE CORRELACIÓN CON ECOGRAFÍA MAMARIA DEBIDO AL PATRÓN MAMOGRÁFICO.